Edad: 55 años
Indicación: Control
Historia familiar: No
Terapia hormonal: No
FUM: hace 1 año
Número de hijos: 2

MAMOGRAFÍA DIGITALIZADA BILATERAL CRÁNEO-CAUDAL Y MEDIO LATERAL OBLÍCUAS
NO SE OBSERVAN ALTERACIONES CUTÁNEAS NI DEL PEZÓN.
LAS MAMAS ESTÁN COMPUESTAS POR SECTORES DISPERSOS DE DENSIDAD FIBROGLANDULAR (MAMAS TIPO B).
EN AMBAS MAMAS SE VISUALIZA ALGUNAS IMÁGENES NODULARES OVALADAS, ISODENSAS, CIRCUNSCRITAS, QUE MIDEN ENTRE 4 Y 7 MM DE DIÁMETRO MAYOR.
NO SE OBSERVAN CALCIFICACIONES SOSPECHOSAS.
SE EVIDENCIAN CALCIFICACIONES REDONDEADAS AISLADAS EN AMBAS MAMAS.
IMÁGENES NODULARES CON CARACTERES GANGLIONARES EN AMBAS REGIONES PECTOAXILARES.
CONCLUSIÓN:
- IMÁGENES NODULARES DE NATURALEZA A DETERMINAR EN AMBAS MAMAS.
- CALCIFICACIONES CON CARACTERES BENIGNOS EN AMBAS MAMAS.
- BI-RADS 0 (Según la ACR). Requerirá de estudio complementario.
RECOMENDACIONES:
- SE SUGIERE ECOGRAFÍA MAMARIA PARA POSTERIOR RECATEGORIZACIÓN.